Edad: 63 años
Motivo del estudio: Control
Historia familiar: No
Terapia hormonal: Si
Última menstruación: hace 15 años
Hijos: 6

MAMOGRAFÍA DIGITALIZADA BILATERAL CRÁNEO-CAUDAL Y MEDIO LATERAL OBLÍCUAS
NO SE OBSERVAN ALTERACIONES CUTÁNEAS NI DEL MAMELÓN.
LAS MAMAS ESTÁN COMPUESTAS POR TEJIDO ADIPOSO CASI EN SU TOTALIDAD (TIPO A).
NO SE OBSERVAN CALCIFICACIONES SOSPECHOSAS.
SE EVIDENCIAN CALCIFICACIONES PUNTIFORMES AISLADAS EN AMBAS MAMAS.
IMÁGENES NODULARES CON CARACTERES GANGLIONARES, EN LA REGIÓN PECTOAXILAR IZQUIERDA.
SIN CAMBIOS SIGNIFICATIVOS CON RESPECTO A MAMOGRAFÍA ANTERIOR REALIZADA EN FECHA 23-11-19 EN ESTE MISMO SERVICIO.
CONCLUSIÓN:
- CALCIFICACIONES CON CARACTERES BENIGNOS EN AMBAS MAMAS.
- BI-RADS 2 (Según la ACR).
RECOMENDACIONES:
- SE SUGIERE CONTROL MAMOGRÁFICO ANUAL.